Edad: 49 años
Indicación: Paciente refiere cirugía de mama derecha, se observa cicatriz
Historia familiar: No
Tratamiento hormonal: No
FUM: hace 4 años
Número de hijos: 1

MAMOGRAFÍA DIGITALIZADA BILATERAL CRÁNEO-CAUDAL Y MEDIO LATERAL OBLÍCUAS
Mamas asimétricas, siendo la de menor tamaño la del lado derecho.
Las mamas están compuestas por sectores dispersos de densidad fibroglandular (ACR tipo b).
Llama la atención en CSE de la mama derecha, retracción cutánea con distorsión de la arquitectura parenquimatosa, a correlacionar con antecedente quirúrgico.
Se evidencian calcificaciones redondeadas aisladas en ambas mamas.
No se visualizan calcificaciones sospechosas de malignidad.
Imágenes nodulares con caracteres ganglionares en ambas regiones pectoaxilares, de hasta 20 mm de diámetro mayor en el lado izquierdo.
No se cuenta con estudios anteriores para informe comparativo.
CONCLUSIÓN Y VALORACIÓN:
- Área de distorsión parenquimatosa en mama derecha, en probable relación a cambios postquirúrgicos.
- Calcificaciones con caracteres benignos en ambas mamas.
- BI-RADS ® 2 (según la ACR).
RECOMENDACIONES:
- Se sugiere correlación con ecografía mamaria y control mamográfico anual.